Edad: 55 años
Motivo: Primer control mamográfico
Historia familiar: No
Tratamiento hormonal: No
Última menstruación: hace 8 años
Hijos: 1
MAMOGRAFÍA DIGITALIZADA BILATERAL CRÁNEO-CAUDAL Y MEDIO LATERAL OBLÍCUAS
No se observan alteraciones cutáneas ni del pezón.
Las mamas están compuestas por tejido adiposo casi en su totalidad (ACR tipo a).
En la incidencia CC, región externa, plano posterior de la mama derecha, impresiona un área de asimetría, la cual se dispersa en la incidencia MLO, por lo que podría corresponder a una superposición estromal.
No se visualizan calcificaciones sospechosas de malignidad.
En ambas regiones pectoaxilares, se evidencia estroma mamario escaso, compatible con mama supernumeraria Tipo IV (clasificación de Kajava).
Imágenes nodulares con caracteres ganglionares, en ambas regiones pectoaxilares.
No se cuenta con estudios previos para informe comparativo.
CONCLUSIÓN:
- Área de asimetría en mama derecha.
- Imagen sugerente de mama axilar bilateral.
- BI-RADS ® 2 (según la ACR).
RECOMENDACIONES:
- Se sugiere correlación con ecografía mamaria y control mamográfico anual.